Edad: 57 años
Motivo del estudio: Control
Historia familiar: Tía(s)
Tratamiento hormonal: T4
Última menstruación: hace 27 años
Número de hijos: 3
MAMOGRAFÍA DIGITALIZADA BILATERAL CRÁNEO-CAUDAL Y MEDIO LATERAL OBLÍCUAS
No se observan alteraciones cutáneas. Impresiona pezón umbilicado bilateral.
Las mamas están compuestas por tejido adiposo casi en su totalidad (ACR tipo a).
No se visualizan calcificaciones sospechosas de malignidad.
Se evidencian calcificaciones vasculares incipientes y puntiformes aisladas en ambas mamas.
Imágenes nodulares con caracteres ganglionares, en ambas regiones pectoaxilares.
Sin cambios significativos con respecto a mamografía anterior.
Ecografía mamaria previa informa mamas de ecoestructura normal.
CONCLUSIÓN:
- Calcificaciones con caracteres benignos en ambas mamas.
- BI-RADS ® 2 (según la ACR).
RECOMENDACIONES:
- Se sugiere control mamográfico anual.